EDAD: 62 años
INDICACIÓN: Control
ANTECEDENTES FAMILIARES: No
TERAPIA HORMONAL: No
FUM: hace 8 años
NÚMERO DE HIJOS: 0
MAMOGRAFÍA DIGITALIZADA BILATERAL CRÁNEO-CAUDAL Y MEDIO LATERAL OBLÍCUAS
No se observan alteraciones cutáneas ni del pezón.
Las mamas se presentan heterogéneamente densas que podrían ocultar algunos nódulos pequeños (ACR tipo c).
No se visualizan calcificaciones sospechosas.
Se evidencian calcificaciones redondeadas aisladas en ambas mamas.
Imágenes nodulares con caracteres ganglionares en ambas regiones pectoaxilares.
CONCLUSIÓN:
- Mamas con áreas densas.
- Calcificaciones con caracteres benignos en ambas mamas.
Ecografía mamaria anterior informa quiste simple en mama derecha.
- BI-RADS ® 2 (según la ACR).
RECOMENDACIONES:
- Se sugiere correlación con ecografía mamaria actualizada y control mamográfico anual.